Edad: 41 años
Indicación: Primer control mamográfico
Historia familiar: No
Tratamiento hormonal: No
Última menstruación: este mes

MAMOGRAFÍA DIGITALIZADA BILATERAL CRÁNEO-CAUDAL Y MEDIO LATERAL OBLÍCUAS
No se observan alteraciones cutáneas ni del pezón.
Las mamas se presentan heterogéneamente densas que podría ocultar algunos nódulos pequeños (ACR tipo c).
Se evidencian calcificaciones vasculares incipientes en ambas mamas.
No se visualizan calcificaciones sospechosas de malignidad.
Imágenes nodulares con caracteres ganglionares en la región pectoaxilar izquierda.
No se cuenta con estudios previos para informe comparativo.
CONCLUSIÓN Y VALORACIÓN:
- Mamas con áreas densas.
- Calcificaciones con caracteres benignos en ambas mamas.
- BI-RADS ® 2 (según la ACR).
RECOMENDACIONES:
- Se sugiere correlación con ecografía mamaria debido al patrón mamográfico.